Edad: 37 años
Motivo del estudio: Primer control mamográfico
Historia familiar: No
Terapia hormonal: No
Última menstruación: el mes pasado
Número de hijos: 0

MAMOGRAFÍA DIGITAL BILATERAL CRÁNEO-CAUDAL Y MEDIO LATERAL OBLÍCUAS
NO SE OBSERVAN ALTERACIONES CUTÁNEAS NI DEL MAMELÓN.
LAS MAMAS SON MUY DENSAS, LO QUE DISMINUYE LA SENSIBILIDAD MAMOGRÁFICA (MAMAS TIPO D).
NO SE OBSERVAN CALCIFICACIONES SOSPECHOSAS.
IMÁGENES NODULARES CON CARACTERES GANGLIONARES EN AMBAS REGIONES PECTOAXILARES.
CONCLUSIÓN:
- MAMAS DENSAS.
- BI-RADS 1 (Según la ACR).
RECOMENDACIONES:
- SE SUGIERE ECOGRAFÍA MAMARIA DEBIDO AL PATRÓN MAMOGRÁFICO Y CONTROLES SEGÚN CRITERIO DEL MÉDICO TRATANTE.